Edad: 48 años
Motivo: Control
Antecedentes familiares: No
Tratamiento hormonal: No
Última menstruación: este mes
Hijos: 3
MAMOGRAFÍA DIGITALIZADA BILATERAL CRÁNEO-CAUDAL Y MEDIO LATERAL OBLÍCUAS
No se observan alteraciones cutáneas ni del pezón.
Las mamas se presentan heterogéneamente densas que podría ocultar algunos nódulos pequeños (ACR tipo c).
En la mama izquierda, impresionan al menos tres opacidades nodulares ovaladas, isodensas y de márgenes oscurecidos, que miden entre 3 y 10 mm de diámetro mayor.
Se evidencian calcificaciones puntiformes aisladas en ambas mamas.
No se visualizan calcificaciones sospechosas de malignidad.
Imágenes nodulares con caracteres ganglionares en ambas regiones pectoaxilares.
CONCLUSIÓN Y VALORACIÓN:
- Mamas con áreas densas.
- Opacidades nodulares en la mama izquierda, las cuales, según ecografía mamaria, corresponderían a formaciones quísticas simples.
- Calcificaciones con caracteres benignos en ambas mamas.
- BI-RADS ® 2 (según la ACR).
RECOMENDACIONES:
- Se sugiere control anual.